Edad: 76 años
Motivo: Mastectomía izquierda - Control
Antecedentes familiares: Sobrina
Terapia hormonal: No
FUM: hace 29 años
Hijos: 1

MAMOGRAFÍA DIGITAL DERECHA CRÁNEO-CAUDAL, MEDIO LATERAL OBLÍCUA Y LATERAL ESTRICTA
NO SE OBSERVAN ALTERACIONES CUTÁNEAS NI DEL MAMELÓN.
LA MAMA ESTÁ COMPUESTA POR SECTORES DISPERSOS DE DENSIDAD FIBROGLANDULAR (MAMA TIPO B).
EN EL CSE, PLANO POSTERIOR, SE VISUALIZA UNA IMAGEN NODULAR OVALADA, ISODENSA, CIRCUNSCRITA, DE 5 DE DIÁMETRO MAYOR, CON CARACTERES DE GANGLIO LINFÁTICO INTRAMAMARIO.
NO SE OBSERVAN CALCIFICACIONES SOSPECHOSAS.
SE EVIDENCIAN CALCIFICACIONES VASCULARES INCIPIENTES Y REDONDEADAS AISLADAS.
IMÁGENES NODULARES CON CARACTERES GANGLIONARES, EN LA REGIÓN PECTOAXILAR.
SIN CAMBIOS SIGNIFICATIVOS CON RESPECTO A MAMOGRAFÍAS ANTERIORES REALIZADAS EN EL 2018, 2019 Y 2020 EN ESTE MISMO SERVICIO.
CONCLUSIÓN:
- IMAGEN NODULAR CON CARRÁCTER DE GLI.
- CALCIFICACIONES CON CARACTERES BENIGNOS.
- BI-RADS 2 (Según la ACR).
RECOMENDACIONES:
- SE SUGIERE CONTROL MAMOGRÁFICO ANUAL.